EDAD: 49 años
MOTIVO: Control
HISTORIA FAMILIAR: No
TERAPIA HORMONAL: T4
FUM: el mes pasado
HIJOS: 3

MAMOGRAFÍA DIGITALIZADA BILATERAL CRÁNEO-CAUDAL Y MEDIO LATERAL OBLÍCUAS
No se observan alteraciones cutáneas ni del pezón.
Las mamas se presentan heterogéneamente densas que podría ocultar algunos nódulos pequeños, observándose mayor confluencia estromal en ambas regiones retroareolares (mamas tipo c).
En ambas regiones retroareolares, impresionan algunas opacidades nodulares densas, de forma tubular, las cuales convergen hacia el pezón, que miden entre 3 y 6 mm de diámetro mayor, ya visualizadas en mamografía anterior, con caracteres de dilataciones ductales.
No se observan calcificaciones sospechosas.
Se evidencian calcificaciones redondeadas aisladas en ambas mamas.
Imágenes nodulares con caracteres ganglionares en ambas regiones pectoaxilares.
CONCLUSIÓN:
-  Mamas con áreas densas.
-  Calcificaciones con caracteres benignos en ambas mamas.
- Opacidades nodulares en ambas regiones retroareolares, las cuales, según ecografía mamaria previa, corresponderían a galactoceles. Bi-rads 2 (según la ACR).
RECOMENDACIONES:
- Se sugiere correlación con ecografía mamaria actualizada y controles según criterio del médico tratante.